Edad: 61 años
Indicación: Control
Antecedentes familiares: No
Terapia hormonal: No
Última menstruación: hace 16 años
Número de hijos: 2

MAMOGRAFÍA DIGITAL BILATERAL CRÁNEO-CAUDAL Y MEDIO LATERAL OBLÍCUAS
Las mamas están compuestas por sectores dispersos de densidad fibroglandular, observándose mayor confluencia estromal en ambas regiones retroareolares (ACR tipo b).
En la región retroareolar de la mama derecha impresiona un área de asimetría focal y engrosamiento cutáneo periareolar, ya visualizado en mamografías anteriores y la cual no presenta cambios significativos.
Se evidencian calcificaciones vasculares incipientes en ambas mamas.
No se observan calcificaciones sospechosas.
Imágenes nodulares con caracteres ganglionares, en ambas regiones pectoaxilares.
Última ecografía mamaria con la que contamos informa mayor confluencia estromal en región retroareolar derecha y engrosamiento simétrico del plano dérmico areolar.
CONCLUSIÓN:
- Área de asimetría focal retroareolar derecha, estable y sin traducción ecográfica.
- Calcificaciones con caracteres benignos en ambas mamas.
- BI-RADS 2 (Según la ACR).
RECOMENDACIONES:
- Se sugiere correlación con ecografía mamaria actualizada y control mamográfico anual.